Edad: 57 años
Motivo: Control
Antecedentes familiares: Hermana(s)
Terapia hormonal: No
Última menstruación: hace 8 años
Hijos: 3
MAMOGRAFÍA DIGITALIZADA BILATERAL CRÁNEO-CAUDAL Y MEDIO LATERAL OBLÍCUAS
No se observan alteraciones cutáneas ni del pezón.
Las mamas están compuestas por sectores dispersos de densidad fibroglandular (ACR tipo b).
En ambas mamas impresionan algunas áreas de asimetrías, de aspecto nodular, las cuales requerirán de evaluación complementaria.
Se evidencian calcificaciones cutáneas y vasculares incipientes en ambas mamas.
No se visualizan calcificaciones sospechosas de malignidad.
Imágenes nodulares con caracteres ganglionares, en la región pectoaxilar izquierda.
No se cuenta con estudios anteriores para informe comparativo.
CONCLUSIÓN Y VALORACIÓN:
- Asimetrías nodulares bilaterales.
- Calcificaciones con caracteres benignos en ambas mamas.
- BI-RADS ® 0 (según la ACR). Requerirá de estudio complementario.
RECOMENDACIONES:
- Se sugiere correlación con ecografía mamaria para posterior recategorización.